Edad: 77 años
Indicación: Mastectomía izquierda por Cancer
Antecedentes familiares: Prima(s)
Terapia hormonal: No
FUM: hace 30 años
Hijos: 1
MAMOGRAFÍA DIGITALIZADA DERECHA CRÁNEO-CAUDAL, MEDIO LATERAL OBLÍCUA Y LATERAL ESTRICTA
No se observan alteraciones cutáneas ni del pezón.
La mama está compuesta por sectores dispersos de densidad fibroglandular (tipo b).
En el CSE, plano posterior, se visualiza una imagen nodular redondeada, isodensa, circunscrita, de 5 mm de diámetro, con caracteres de ganglio linfático intramamario.
No se observan calcificaciones sospechosas.
Se evidencian calcificaciones vasculares incipientes y redondeadas aisladas.
Imágenes nodulares con caracteres ganglionares en la región pectoaxilar.
Sin cambios significativos con respecto a mamografía anterior.
CONCLUSIÓN:
- Imagen nodular con carácter de GLI.
- Calcificaciones con caracteres benignos.
- Bi-rads 2 (según la ACR).
RECOMENDACIONES:
- Se sugiere control anual.